EDAD: 47 años
MOTIVO: Control
ANTECEDENTES FAMILIARES: No
TRATAMIENTO HORMONAL: No
ÚLTIMA MENSTRUACIÓN: hace 1 año
NÚMERO DE HIJOS: 1

MAMOGRAFÍA DIGITALIZADA BILATERAL CRÁNEO-CAUDAL Y MEDIO LATERAL OBLÍCUAS
No se observan alteraciones cutáneas ni del pezón.
Las mamas están compuestas por sectores dispersos de densidad fibroglandular (ACR tipo b).
No se visualizan calcificaciones sospechosas de malignidad.
Se evidencian calcificaciones redondeadas aisladas en la mama izquierda.
Imágenes nodulares con caracteres ganglionares en ambas regiones pectoaxilares.
Sin cambios significativos con respecto a mamografía anterior.
CONCLUSIÓN Y VALORACIÓN:
- Calcificaciones con caracteres benignos en la mama izquierda.
- BI-RADS ® 2 (según la ACR).
RECOMENDACIONES:
- Se sugiere correlación con ecografía mamaria y control mamográfico anual.